EDAD: 46 años
MOTIVO DEL ESTUDIO: Control
HISTORIA FAMILIAR: No
TERAPIA HORMONAL: No
ÚLTIMA MENSTRUACIÓN: hace 7 años
HIJOS: 1
MAMOGRAFÍA DIGITAL BILATERAL CRÁNEO-CAUDAL Y MEDIO LATERAL OBLÍCUAS
Mamas con prótesis de ubicación retropectoral.
Las mamas están compuestas por sectores dispersos de densidad fibroglandular (mamas tipo b).
En el CII, plano medio de la mama derecha, se visualiza un área de asimetría focal, la cual podría corresponder a una superposición estromal y requerirá de estudio complementario.
Las prótesis se observan íntegras, sin deformaciones ni desplazamientos.
No se evidencian calcificaciones sospechosas.
Se evidencian calcificaciones puntiformes aisladas en ambas mamas.
Imágenes nodulares con caracteres ganglionares en ambas regiones pectoaxilar.
CONCLUSIÓN:
- MAMAS CON PROTESIS.
- ÁREA DE DENSIDAD FOCAL ASIMÉTRICA EN MAMA DERECHA.
- CALCIFICACIONES CON CARACTERES BENIGNOS EN AMBAS MAMAS.
- BI-RADS 0 (Según la ACR). Requerirá de imágenes adicionales.
RECOMENDACIONES:
- SUGERIMOS ECOGRAFÍA MAMARIA Y COMPARACIÓN CON ESTUDIOS ANTERIORES.